Edad: 45 años
Motivo del estudio: Control
Antecedentes familiares: No
Terapia hormonal: No
FUM: hace 2 años
Número de hijos: 2
MAMOGRAFÍA DIGITALIZADA BILATERAL CRÁNEO-CAUDAL Y MEDIO LATERAL OBLÍCUAS
No se observan alteraciones cutáneas ni del pezón.
Las mamas están compuestas por sectores dispersos de densidad fibroglandular (ACR tipo b).
En la región retroareolar, plano medio de la mama derecha, se observa una pequeña opacidad nodular ovalada, isodensa, circunscrita, de 6 mm de diámetro mayor, no delimitada en mamografía anterior.
No se visualizan calcificaciones sospechosas de malignidad.
Imágenes nodulares con caracteres ganglionares, en ambas regiones pectoaxilares.
IMPRESIÓN DIAGNÓSTICA Y VALORACIÓN:
- Opacidad nodular, de naturaleza a determinar, en la mama derecha.
- BI-RADS ® 0 (según la ACR). Requerirá de estudio complementario.
RECOMENDACIONES:
- Se sugiere correlación con ecografía mamaria para posterior recategorización.